Edad: 48 años
Motivo del estudio: Control
Historia familiar: No
Terapia hormonal: T4
Última menstruación: el mes pasado
Número de hijos: 2

MAMOGRAFÍA DIGITAL BILATERAL CRÁNEO-CAUDAL Y MEDIO LATERAL OBLÍCUAS
NO SE OBSERVAN ALTERACIONES CUTÁNEAS NI DEL PEZÓN.
LAS MAMAS SE PRESENTAN HETEROGÉNEAMENTE DENSAS QUE PODRÍA OCULTAR ALGUNOS NÓDULOS PEQUEÑOS, OBSERVÁNDOSE MAYOR CONFLUENCIA ESTROMAL EN AMBAS REGIONES RETROAREOLARES (MAMAS TIPO C).
NO SE OBSERVAN CALCIFICACIONES SOSPECHOSAS.
SE VISUALIZA UNA CALCIFICACIÓN REDONDEADA AISLADA EN LA MAMA DERECHA.
IMÁGENES NODULARES CON CARACTERES GANGLIONARES EN AMBAS REGIONES PECTOAXILARES.
SIN CAMBIOS SIGNIFICATIVOS CON RESPECTO A MAMOGRAFÍAS ANTERIORES REALIZADAS EN EL 2018, 2019, 2020 Y 2021 EN ESTE MISMO SERVICIO.
CONCLUSIÓN:
- MAMAS CON ÁREAS DENSAS.
- CALCIFICACIÓN CON CARÁCTER BENIGNO EN LA MAMA DERECHA.
- BI-RADS 2 (Según la ACR).
RECOMENDACIONES:
- SE SUGIERE CORRELACIÓN CON ECOGRAFÍA MAMARIA DEBIDO AL PATRÓN MAMOGRÁFICO.